Edad: 48 años
Indicación: Control
Historia familiar: No
Tratamiento hormonal: No
Última menstruación: el mes pasado
Número de hijos: 1

MAMOGRAFÍA DIGITAL BILATERAL CRÁNEO-CAUDAL Y MEDIO LATERAL OBLÍCUAS
NO SE OBSERVAN ALTERACIONES CUTÁNEAS NI DEL MAMELÓN.-
LAS MAMAS ESTÁN COMPUESTAS POR SECTORES DISPERSOS DE DENSIDAD FIBROGLANDULAR (MAMAS TIPO B).-
EN EL CSE, PLANO MEDIO DE LA MAMA IZQUIERDA, SE VISUALIZA UNA PEQUEÑA IMAGEN NODULAR OVALADA, ISODENSA, CIRCUNSCRIPTA, DE 3 MM DE DIÁMETRO MAYOR, CON CARACTERES DE GANGLIO LINFÁTICO INTRAMAMARIO.-
NO SE OBSERVAN CALCIFICACIONES SOSPECHOSAS.-
IMÁGENES NODULARES CON CARACTERES GAGNLIONARES DE ASPECTO HABITUAL, EN AMBAS REGIONES PECTOAXILARES.-
CONCLUSIÓN:
- IMAGEN NODULAR CON CARÁCTER DE GLI EN MAMA IZQUIERDA.-
- BI-RADS 2 (Según la ACR).
RECOMENDACIONES:
- SE SUGIERE CORRELACIÓN CON ECOGRAFÍA MAMARIA Y CONTROL ANUAL.-